Edad: 41 años
Indicación: Control
Historia familiar: No
Tratamiento hormonal: T4
Última menstruación: este mes
Número de hijos: 2

MAMOGRAFÍA DIGITALIZADA BILATERAL CRÁNEO-CAUDAL Y MEDIO LATERAL OBLÍCUAS
No se observan alteraciones cutáneas ni del pezón.
Las mamas están compuestas por sectores dispersos de densidad fibroglandular (ACR tipo b).
No se visualizan calcificaciones sospechosas de malignidad.
Imágenes nodulares con caracteres ganglionares en ambas regiones pectoaxilares.
En ambas regiones pectoaxilares impresiona estroma mamario escaso, compatible con mama axilar.
Sin cambios significativos con respecto a mamografía anterior.
CONCLUSIÓN Y VALORACIÓN:
- Imagen sugerente de mama axilar bilateral.
- BI-RADS ® 1 (según la ACR).
RECOMENDACIONES:
- Se sugiere control anual.